Edad: 67 años
Motivo del estudio: Control
Historia familiar: No
Terapia hormonal: T4
Última menstruación: hace 15 años
Número de hijos: 2

MAMOGRAFÍA DIGITAL BILATERAL CRÁNEO-CAUDAL Y MEDIO LATERAL OBLÍCUAS
NO SE OBSERVAN ALTERACIONES CUTÁNEAS NI DEL MAMELÓN.
LAS MAMAS SE PRESENTAN HETEROGÉNEAMENTE DENSAS, LO QUE PODRÌA OCULTAR ALGUNOS NÓDULOS PEQUEÑOS (MAMAS TIPO C).
NO SE OBSERVAN CALCIFICACIONES SOSPECHOSAS.
SE EVIDENCIAN CALCIFICACIONES REDONDEADAS AISLADAS EN AMBAS MAMAS.
IMÁGENES NODULARES CON CARACTERES GANLIONARES, EN LA REGIÓN PECTOAXILAR DERECHA.
AMBAS REGIONES PECTOAXILARES PROMINENTES, A EXPENSAS DE TEJIDO ADIPOSO.
SIN CAMBIOS SIGNIFICATIVOS CON RESPECTO A MAMOGRAFÍAS ANTERIORES REALIZADAS EN EL 2017, 2018 Y 2019 EN ESTE MISMO SERVICIO.
CONCLUSIÓN:
- MAMAS CON ÁREAS DENSAS.
- CALCIFICACIONES CON CARACTERES BENIGNOS EN AMBAS MAMAS.
- BI-RADS 2 (Según la ACR).
RECOMENDACIONES:
- SE SUGIERE CORRELACIÒN CON ECOGRAFÍA MAMARIA DEBIDO AL PATRÓN MAMOGRÁFICO Y CONTROL MAMOGRÁFICO ANUAL.